Edad: 56 años
Motivo: Control
Historia familiar: No
Terapia hormonal: No
Última menstruación: hace 14 años
Número de hijos: 2

MAMOGRAFÍA DIGITALIZADA BILATERAL CRÁNEO-CAUDAL Y MEDIO LATERAL OBLÍCUAS
No se observan alteraciones cutáneas ni del pezón.
Las mamas están compuestas por sectores dispersos de densidad fibroglandular (ACR tipo b).
No se logra apreciar nódulos, asimetrías ni distorsión de la arquitectura parenquimatosa.
No se visualizan calcificaciones sospechosas de malignidad.
Se evidencian calcificaciones vasculares incipientes en ambas mamas.
En región pectoaxilar derecha impresiona mama ectópica.
Imágenes nodulares con caracteres ganglionares en ambas regiones pectoaxilares.
Sin cambios significativos con respecto a mamografía anterior.
Ecografía mamaria previa informa sin hallazgos patológicos.
CONCLUSIÓN Y VALORACIÓN:
- Calcificaciones con caracteres benignos en ambas mamas.
- Imagen sugerente de mama axilar derecha.
- BI-RADS ® 2 (según la ACR).
RECOMENDACIONES:
- Se sugiere control anual.